EDAD: 64 años
MOTIVO: Control
HISTORIA FAMILIAR: Hermana(s)
TERAPIA HORMONAL: No
ÚLTIMA MENSTRUACIÓN: hace 13 años
NÚMERO DE HIJOS: 3
MAMOGRAFÍA DIGITALIZADA BILATERAL CRÁNEO-CAUDAL Y MEDIO LATERAL OBLÍCUAS
NO SE OBSERVAN ALTERACIONES CUTÁNEAS NI DEL PEZÓN.
LAS MAMAS ESTÁN COMPUESTAS POR SECTORES DISPERSOS DE DENSIDAD FIBROGLANDULAR (MAMAS TIPO B).
EN AMBAS MAMAS IMPRESIONAN ALGUNAS PEQUEÑAS OPACIDADES NODULARES OVALADAS, ISODENSAS, CIRCUNSCRITAS, QUE MIDEN ENTRE 3 Y 4 MM DE DIÁMETRO MAYOR, UNA DE ELLAS, UBICADA EN LA MAMA IZQUIERDA, CON UNA CALCIFICACIÓN ASOCIADA.
NO SE OBSERVAN CALCIFICACIONES SOSPECHOSAS.
SE VISUALIZAN CALCIFICACIONES VASCULARES Y REDONDEADAS AISLADAS EN AMBAS MAMAS.
IMÁGENES NODULARES CON CARACTERES GANGLIONARES EN AMBAS REGIONES PECTOAXILARES.
CONCLUSIÓN:
- OPACIDADES NODULARES DE NATURALEZA A DETERMINAR EN AMBAS MAMAS.
- CALCIFICACIONES CON CARACTERES BENIGNOS EN AMBAS MAMAS.
- BI-RADS 0 (Según la ACR). Requerirá de estudio complementario.
RECOMENDACIONES:
- SE SUGIERE ECOGRAFÍA MAMARIA PARA POSTERIOR RECATEGORIZACIÓN.